EDAD: 56 años
INDICACIÓN: Control
ANTECEDENTES FAMILIARES: No
TERAPIA HORMONAL: No
FUM: hace 7 años
NÚMERO DE HIJOS: 2

MAMOGRAFÍA DIGITALIZADA BILATERAL CRÁNEO-CAUDAL Y MEDIO LATERAL OBLÍCUAS
No se observan alteraciones cutáneas ni del pezón.
Las mamas se presentan heterogéneamente densas que podría ocultar algunos nódulos pequeños (ACR tipo c).
En la incidencia CC, región superior, plano posterior de la mama izquierda, se visualiza un área de asimetría, de aspecto nodular (¿nevus?, ¿GLI?).
Se evidencian calcificaciones vasculares incipientes en ambas mamas.
No se visualizan calcificaciones sospechosas de malignidad.
Imágenes nodulares con caracteres ganglionares, en ambas regiones pectoaxilares.
No se cuenta con estudios previos para informe comparativo.
CONCLUSIÓN Y VALORACIÓN:
- Mamas con áreas densas.
- Asimetría nodular, de aspecto benigno, en mama izquierda.
- Calcificaciones con caracteres benignos en ambas mamas.
- BI-RADS ® 2 (según la ACR).
RECOMENDACIONES:
- Se sugiere correlación con ecografía mamaria debido al patrón mamográfico.